Edad: 67 años
Indicación: Control
Antecedentes familiares: No
Tratamiento hormonal: No
FUM: hace 19 años
Número de hijos: 3
MAMOGRAFÍA DIGITALIZADA BILATERAL CRÁNEO-CAUDAL Y MEDIO LATERAL OBLÍCUAS
No se observan alteraciones cutáneas ni del pezón.
Las mamas se presentan heterogéneamente densas que podría ocultar algunos nódulos pequeños (ACR tipo c).
En ambas mamas impresionan algunas opacidades nodulares ovaladas, isodensas y de márgenes oscurecidos, que miden entre 3 y 6 mm de diámetro mayor, ya visualizadas en mamografía anterior.
No se observan calcificaciones sospechosas.
Se evidencian calcificaciones vasculares incipientes y puntiformes aisladas en ambas mamas.
Imágenes nodulares con caracteres ganglionares en ambas regiones pectoaxilares.
CONCLUSIÓN:
- Mamas con áreas densas.
- Opacidades nodulares de naturaleza a determinar en ambas mamas.
- Calcificaciones con caracteres benignos en ambas mamas.
- BI-RADS ® 0 (según la ACR).
RECOMENDACIONES:
- Se sugiere ecografía mamaria para posterior recategorización.